EDAD: 37 años
MOTIVO: Mastectomía izquierda por Cancer hace 2 años
HISTORIA FAMILIAR: No
TERAPIA HORMONAL: No
FUM: hace 2 años
HIJOS: 2
MAMOGRAFÍA DIGITAL DERECHA CRÁNEO-CAUDAL, MEDIO LATERAL OBLÍCUA Y LATERAL ESTRICTA
NO SE OBSERVAN ALTERACIONES CUTÁNEAS NI DEL MAMELÓN.
LA MAMA SE PRESENTA HETEROGÉNEAMENTE DENSA, LO QUE PODRÍA OCULTAR ALGUNOS NÓDULOS PEQUEÑOS (MAMA TIPO C).
NO SE OBSERVAN CALCIFICACIONES SOSPECHOSAS.
SE EVIDENCIAN CALCIFICACIONES PUNTIFORMES AISLADAS.
IMAGEN NODULAR CON CARÁCTER GANGLIONAR E IMAGEN DE PORT A CATH EN LA REGIÓN PECTOAXILAR.
CONCLUSIÓN:
- MAMA CON ÁREAS DENSAS.
- CALCIFICACIONES CON CARACTERES BENIGNOS.
- BI-RADS 2 (Según la ACR).
RECOMENDACIONES:
- SUGERIMOS CORRELACIÓN CON ECOGRAFÍA MAMARIA Y CONTROLES SEGÚN CRITERIOR DEL MÉDICO TRATANTE.